Edad: 52 años
Indicación: Control
Historia familiar: No
Terapia hormonal: No
Última menstruación: hace 8 años
Hijos: 0
MAMOGRAFÍA DIGITAL BILATERAL CRÁNEO-CAUDAL Y MEDIO LATERAL OBLÍCUAS
NO SE OBSERVAN ALTERACIONES CUTÁNEAS NI DEL MAMELÓN.
LAS MAMAS SE PRESENTAN HETEROGÉNEAMENTE DENSAS QUE PODRÍA OCULTAR ALGUNOS NÓDULOS PEQUEÑOS (MAMAS TIPO C).
EN EL CIE, PLANO POSTERIOR DE LA MAMA DERECHA, SE VISUALIZA UNA CALCIFICACIÓN GROSERA, EN “PALOMITA DE MAÍZ”, COMPATIBLE CON FIBROADENOMA INVOLUTIVO CALCIFICADO.
EN EL CSE, PLANO POSTERIOR TAMBIÉN DE LA MAMA DERECHA, SE EVIDENCIA UNA IMAGEN NODULAR OVALADA, ISODENSA, CIRCUNSCRITA, DE 5 MM DE DIÁMETRO MAYOR, CON CARACTERES DE GANGLIO LINFÁTICO INTRAMAMARIO.
NO SE OBSERVAN CALCIFICACIONES SOSPECHOSAS.
SE VISUALIZAN CALCIFICACIONES VASCULARES INCIPIENTES Y REDONDEADAS AISLADAS EN AMBAS MAMAS.
IMÁGENES NODULARES CON CARACTERES GANGLIONARES EN AMBAS REGIONES PECTOAXILARES.
CONCLUSIÓN:
- MAMAS CON ÁREAS DENSAS.
- IMAGEN COMPATIBLE CON FIBROADENOMA CALCIFICADO EN MAMA DERECHA.
- IMAGEN NODULAR CON CARACTERES DE GLI EN MAMA DERECHA.
- CALCIFICACIONES CON CARACTERES BENIGNOS EN AMBAS MAMAS.
- BI-RADS 2 (Según la ACR).
RECOMENDACIONES:
- SE SUGIERE CORRELACIÓN CON ECOGRAFÍA MAMARIA Y CONTROL MAMOGRÁFICO ANUAL.